Edad: 35 años
Motivo: Control
Antecedentes familiares: No
Tratamiento hormonal: T4
Última menstruación: el mes pasado
Número de hijos: 3
MAMOGRAFÍA DIGITALIZADA BILATERAL CRÁNEO-CAUDAL Y MEDIO LATERAL OBLÍCUAS
No se observan alteraciones cutáneas ni del pezón.
Las mamas se presentan heterogéneamente densas que podría ocultar algunos nódulos pequeños (mamas tipo c).
No se observan calcificaciones sospechosas.
En ambas regiones pectoaxilares se visualiza estroma mamario, compatible con mama supernumeraria Tipo IV (clasificación de Kajava).
Imágenes nodulares con caracteres ganglionares en ambas regiones pectoaxilares.
CONCLUSIÓN:
- Mamas con áreas densas.
- Imagen sugerente de mama axilar bilateral.
- Bi-rads 1 (según la ACR).
RECOMENDACIONES:
- Se sugiere correlación con ecografía mamaria debido al patrón mamográfico y controles según criterio del médico tratante.